Edad: 54 años
Indicación: Control
Antecedentes familiares: No
Tratamiento hormonal: No
FUM: hace 7 años
Hijos: 4

MAMOGRAFÍA DIGITALIZADA BILATERAL CRÁNEO-CAUDAL Y MEDIO LATERAL OBLÍCUAS
No se observan alteraciones cutáneas ni del pezón.
Las mamas se presentan heterogéneamente densas que podría ocultar algunos nódulos pequeños (ACR tipo c).
Se evidencian calcificaciones vasculares en ambas mamas.
No se visualizan calcificaciones sospechosas de malignidad.
Imágenes nodulares con caracteres ganglionares en ambas regiones pectoaxilares.
Sin cambios significativos con respecto a mamografía anterior.
Ecografía mamaria con la que contamos informa mamas ecográficamente normales.
CONCLUSIÓN Y VALORACIÓN:
- Mamas con áreas densas.
- Calcificaciones con caracteres benignos en ambas mamas.
- BI-RADS ® 2 (según la ACR).
RECOMENDACIONES:
- Se sugiere control anual.